EDAD: 42 años
INDICACIÓN: Control
ANTECEDENTES FAMILIARES: No
TRATAMIENTO HORMONAL: No
FUM: este mes
HIJOS: 1

MAMOGRAFÍA DIGITAL BILATERAL CRÁNEO-CAUDAL Y MEDIO LATERAL OBLÍCUAS
NO SE OBSERVAN ALTERACIONES CUTÁNEAS NI DEL PEZÓN.
LAS MAMAS SE PRESENTAN HETEROGÉNEAMENTE DENSAS QUE PODRÍAN OCULTAR ALGUNOS NÓDULOS PEQUEÑOS (MAMAS TIPO C).
EN LA UNIÓN DE CUADRANTES SUPERIORES, PLANO MEDIO DE LA MAMA DERECHA, IMPRESIONA UN ÁREA DE ASIMETRÍA FOCAL, YA VISUALIZADA EN MAMOGRAFÍAS ANTERIORES Y LA CUAL NO PRESENTA CAMBIOS SIGNIFICATIVOS, POR LO QUE PODRÍA CORRESPONDER A UNA SUPERPOSICIÓN ESTROMAL.
NO SE OBSERVAN CALCIFICACIONES SOSPECHOSAS.
SE EVIDENCIAN CALCIFICACIONES REDONDEADAS AISLADAS EN AMBAS MAMAS.
LAS REGIONES PECTOAXILARES ABARCADAS SE PRESENTAN LIBRES.
CONCLUSIÓN:
- MAMAS CON ÁREAS DENSAS.
- ÁREA DE ASIMETRÍA FOCAL EN MAMA DERECHA, SIN CAMBIOS.
- CALCIFICACIONES CON CARACTERES BENIGNOS EN AMBAS MAMAS.
- BI-RADS 2 (Según la ACR).
RECOMENDACIONES:
- SE SUGIERE CORRELACIÓN CON ECOGRAFÍA MAMARIA Y CONTROL MAMOGRÁFICO ANUAL.